Edad: 64 años
Motivo: Control
Antecedentes familiares: No
Tratamiento hormonal: T4
FUM: hace 8 años
Hijos: 4

MAMOGRAFÍA DIGITALIZADA BILATERAL CRÁNEO-CAUDAL Y MEDIO LATERAL OBLÍCUAS
No se observan alteraciones cutáneas ni del pezón.
Las mamas se presentan heterogéneamente densas que podría ocultar algunos nódulos pequeños (ACR tipo c).
En ambas mamas impresionan áreas de asimetrías nodulares, las cuales requerirán de evaluación complementaria.
Se evidencian calcificaciones vasculares incipientes, anulares y puntiformes aisladas en ambas mamas.
No se visualizan calcificaciones sospechosas de malignidad.
Las regiones pectoaxilares abarcadas se presentan libres.
No se cuenta con mamografía previa para informe comparativo.
CONCLUSIÓN Y VALORACIÓN:
- Mamas con áreas densas.
- Asimetrías nodulares en ambas mamas.
- Calcificaciones con caracteres benignos en ambas mamas.
Ecografía mamaria previa informa formación quística simple en mama derecha.
- BI-RADS ® 2 (según la ACR).
RECOMENDACIONES:
- Se sugiere correlación con ecografía mamaria actualizada y control mamográfico anual.